Edad: 45 años
Motivo del estudio: Reducción mamaria bilateral hace 1 año
Antecedentes familiares: Si
Terapia hormonal: No
Última menstruación: el mes pasado
Número de hijos: 2

MAMOGRAFÍA DIGITALIZADA BILATERAL CRÁNEO-CAUDAL Y MEDIO LATERAL OBLÍCUAS
Las mamas se presentan heterogéneamente densas, que podría ocultar algunos nódulos pequeños (ACR tipo c).
En ambas mamas se observan algunas áreas de distorsión de la arquitectura parenquimatosa, a correlacionar con antecedente quirúrgico de la paciente. Además, impresionan algunas áreas de asimetrías nodulares, a confrontar con estudio ecográfico complementario.
No se visualizan calcificaciones sospechosas de malignidad.
Las regiones pectoaxilares abarcadas se presentan libres.
No se cuenta con mamografía previa para informe comparativo.
IMPRESIÓN DIAGNOSTICA Y VALORACIÓN:
- Mamas con áreas densas.
- Áreas de distorsión parenquimatosa, en probable relación a cambios posquirúrgicos.
- Asimetrías nodulares bilaterales, de las cuales, una de ellas, ubicada en la mama derecha, correspondería a formación quística, según ecografía mamaria realizada en la fecha de hoy, las demás no presentan traducción ecográfica.
- En confrontación mamográfica y ecográfica, corresponde a BI-RADS ® 2 (según la ACR).
RECOMENDACIONES:
- Se sugiere control mamográfico y ecográfico anual.